EDAD: 36 años
MOTIVO: Primer control mamográfico
HISTORIA FAMILIAR: No
TRATAMIENTO HORMONAL: No
FUM: este mes
NÚMERO DE HIJOS: 0
MAMOGRAFÍA DIGITALIZADA BILATERAL CRÁNEO-CAUDAL Y MEDIO LATERAL OBLÍCUAS
No se observan alteraciones cutáneas ni del pezón.
Las mamas se presentan heterogéneamente densas que podrían ocultar algunos nódulos pequeños (ACR tipo c).
No se observan calcificaciones sospechosas.
Imágenes nodulares con caracteres ganglionares en ambas regiones pectoaxilares.
CONCLUSIÓN:
- Mamas con áreas densas.
- BI-RADS ® 1 (según la ACR).
RECOMENDACIONES:
- Se sugiere correlación con ecografía mamaria debido al patrón mamográfico.